Edad: 39 años
Motivo del estudio: Control
Historia familiar: No
Terapia hormonal: T4
FUM: este mes
Hijos: 1

MAMOGRAFÍA DIGITAL BILATERAL CRÁNEO-CAUDAL Y MEDIO LATERAL OBLÍCUAS
NO SE OBSERVAN ALTERACIONES CUTÁNEAS NI DEL MAMELÓN.
LAS MAMAS ESTÁN COMPUESTAS POR SECTORES DISPERSOS DE DENSIDAD FIBROGLANDULAR (MAMAS TIPO B).
EN AMBAS MAMAS IMPRESIONAN ALGUNAS IMÁGENES NODULARES OVALADAS, ISODENSAS, CIRCUNSCRITAS, QUE MIDEN ENTRE 3 Y 6 MM DE DIÁMETRO MAYOR.
NO SE OBSERVAN CALCIFICACIONES SOSPECHOSAS.
IMÁGENES NODULARES CON CARACTERES GANGLIONARES EN AMBAS REGIONES PECTOAXILARES.
EN ESTUDIO ACTUAL VISUALIZAMOS EN AMBAS MAMAS ALGUNAS OPACIDADES NODULARES, NO DELIMITADAS EN MAMOGRAFÍA ANTERIOR REALIZADA EN FECHA 07-01-10 EN ESTE MISMO SERVICIO.
CONCLUSIÓN:
- IMÁGENES NODULARES DE NATURALEZA A DETERMINAR EN AMBAS MAMAS.
- BI-RADS 0 (Según la ACR). Requerirá de estudio complementario.
RECOMENDACIONES:
- SE SUGIERE ECOGRAFÍA MAMARIA PARA POSTERIOR RECATEGORIZACIÓN Y CONTROLES SEGÚN CRITERIO DEL MÉDICO TRATANTE.